Edad: 45 años
Motivo: Control
Historia familiar: No
Terapia hormonal: No
FUM: este mes
Hijos: 0

MAMOGRAFÍA DIGITAL BILATERAL CRÁNEO-CAUDAL Y MEDIO LATERAL OBLÍCUAS
NO SE OBSERVAN ALTERACIONES CUTÁNEAS NI DEL MAMELÓN.
LAS MAMAS SE PRESENTAN HETEROGÉNEAMENTE DENSAS QUE PODRÍAN OCULTAR ALGUNOS NÓDULOS PEQUEÑOS (MAMAS TIPO C).
NO SE OBSERVAN CALCIFICACIONES SOSPECHOSAS.
SE EVIDENCIAN CALCIFICACIONES PUNTIFORMES AISLADAS EN AMBAS MAMAS.
LAS REGIONES PECTOAXILARES ABARCADAS SE PRESENTAN LIBRES.
EN ESTUDIO ACTUAL NO DELIMITAMOS IMAGEN NODULAR EN MAMA DERECHA, DESCRITA EN MAMOGRAFÍA ANTERIOR REALIZADA EN FECHA 24-10-18 EN ESTE MISMO SERVICIO.
CONCLUSIÓN:
- MAMAS CON ÁREAS DENSAS.
- CALCIFICACIONES CON CARACTERES BENIGNOS EN AMBAS MAMAS.
- BI-RADS 2 (Según la ACR). Requerirá de estudio complementario.
RECOMENDACIONES:
- SE SUGIERE CORRELACIÓN CON ECOGRAFÍA MAMARIA DEBIDO AL PATRÓN MAMOGRÁFICO.